EDAD: 59 años
MOTIVO: Control
HISTORIA FAMILIAR: No
TRATAMIENTO HORMONAL: No
FUM: hace 11 años
NÚMERO DE HIJOS: 0
MAMOGRAFÍA DIGITALIZADA BILATERAL CRÁNEO-CAUDAL Y MEDIO LATERAL OBLÍCUAS
NO SE OBSERVAN ALTERACIONES CUTÁNEAS NI DEL PEZÓN.
LAS MAMAS SE PRESENTAN HETEROGÉNEAMENTE DENSAS QUE PODRÍA OCULTAR ALGUNOS NÓDULOS PEQUEÑOS (MAMAS TIPO C).
NO SE OBSERVAN CALCIFICACIONES SOSPECHOSAS.
SE VISUALIZAN CALCIFICACIONES PUNTIFORMES AISLADAS EN AMBAS MAMAS.
LAS REGIONES PECTOAXILARES ABARCADAS SE PRESENTAN LIBRES.
ECOGRAFÍA MAMARIA PREVIA INFORMA MAMAS ECOGRÁFICAMENTE NORMALES.
CONCLUSIÓN:
- MAMAS CON ÁREAS DENSAS.
- CALCIFICACIONES CON CARACTERES BENIGNOS EN AMBAS MAMAS.
- BI-RADS 2 (Según la ACR).
RECOMENDACIONES:
- SE SUGIERE CORRELACIÓN CON ECOGRAFÍA MAMARIA ACTUALIZADA DEBIDO AL PATRÓN MAMOGRÁFICO Y CONTROL MAMOGRÁFICO ANUAL.